Edad: 44 años
Motivo: Primer control mamográfico
Antecedentes familiares: No
Terapia hormonal: No
FUM: el mes pasado
Hijos: 3
MAMOGRAFÍA DIGITAL BILATERAL CRÁNEO-CAUDAL Y MEDIO LATERAL OBLÍCUAS
NO SE OBSERVAN ALTERACIONES CUTÁNEAS NI DEL MAMELÓN.
LAS MAMAS SE PRESENTAN HETEROGÉNEAMENTE DENSAS QUE PODRÍAN OCULTAR ALGUNOS NÓDULOS PEQUEÑOS (MAMAS TIPO C).
NO SE OBSERVAN CALCIFICACIONES SOSPECHOSAS.
SE VISUALIZAN CALCIFICACIONES PUNTIFORMES AISLADAS EN AMBAS MAMAS.
IMÁGENES NODULARES CON CARACTERES GANGLIONARES EN AMBAS REGIONES PECTOAXILARES.
CONCLUSIÓN:
- MAMAS CON ÁREAS DENSAS.
- CALCIFICACIONES CON CARACTERES BENIGNOS EN AMBAS MAMAS.
- BI-RADS 2 (Según la ACR).
RECOMENDACIONES:
- SE SUGIERE CORRELACIÓN CON ECOGRAFÍA MAMARIA DEBIDO AL PATRÓN MAMOGRÁFICO.